EDAD: 52 años
MOTIVO DEL ESTUDIO: Control
HISTORIA FAMILIAR: No
TERAPIA HORMONAL: T4
ÚLTIMA MENSTRUACIÓN: hace 5 años
NÚMERO DE HIJOS: 2

MAMOGRAFÍA DIGITALIZADA BILATERAL CRÁNEO-CAUDAL Y MEDIO LATERAL OBLÍCUAS
NO SE OBSERVAN ALTERACIONES CUTÁNEAS NI DEL PEZÓN.
LAS MAMAS SE PRESENTAN HETEROGÉNEAMENTE DENSAS QUE PODRÍA OCULTAR ALGUNOS NÓDULOS PEQUEÑOS (MAMAS TIPO C).
EN AMBAS MAMAS IMPRESIONAN ALGUNAS OPACIDADES NODULARES OVALADAS, ISODENSAS Y DE MÁRGENES OSCURECIDOS, QUE MIDEN ENTRE 3 Y 6 MM DE DIÁMETRO MAYOR.
NO SE OBSERVAN CALCIFICACIONES SOSPECHOSAS.
SE VISUALIZAN CALCIFICACIONES PUNTIFORMES AISLADAS EN AMBAS MAMAS.
IMÁGENES NODULARES CON CARACTERES GANGLIONARES EN AMBAS REGIONES PECTOAXILARES.
SIN CAMBIOS SIGNIFICATIVOS CON RESPECTO A MAMOGRAFÍA ANTERIOR.
CONCLUSIÓN:
- MAMAS CON ÁREAS DENSAS.
- OPACIDADES NODULARES DE NATURALEZA A DETERMINAR EN AMBAS MAMAS.
- CALCIFICACIONES COM CARACTERES BENIGNOS EN AMBAS MAMAS.
- BI-RADS 0 (Según la ACR). Requerirá de estudio complementario.
RECOMENDACIONES:
- SE SUGIERE ECOGRAFÍA MAMARIA PARA POSTERIOR RECATEGORIZACIÓN.